EDAD: 56 años
MOTIVO DEL ESTUDIO: Control
ANTECEDENTES FAMILIARES: No
TRATAMIENTO HORMONAL: T4
FUM: hace 7 años
HIJOS: 0
MAMOGRAFÍA DIGITAL BILATERAL CRÁNEO-CAUDAL Y MEDIO LATERAL OBLÍCUAS
NO SE OBSERVAN ALTERACIONES CUTÁNEAS NI DEL MAMELÓN.
LAS MAMAS SE PRESENTAN HETEROGÉNEAMENTE DENSAS QUE PODRÍA OCULTAR ALGUNOS NÓDULOS PEQUEÑOS (MAMAS TIPO C).
EN LA MAMA IZQUIERDA, SE VISUALIZAN ALGUNAS IMÁGENES NODULARES OVALADAS, ISODENSAS, CIRCUNSCRITAS, LA DE MAYOR TAMAÑO SE UBICA EN LA UNIÓN DE CUADRANTES EXTERNOS, PLANO MEDIO, Y MIDE 10 MM DE DIÁMETRO MAYOR.
NO SE OBSERVAN CALCIFICACIONES SOSPECHOSAS.
SE EVIDENCIAN CALCIFICACIONES PUNTIFORMES DIFUSAS EN MAMA DERECHA Y AISLADAS EN LA MAMA IZQUIERDA.
IMÁGENES NODULARES CON CARACTERES GANGLIONARES EN AMBAS REGIONES PECTOAXILARES.
CONCLUSIÓN:
- MAMAS CON ÁREAS DENSAS.
- CALCIFICACIONES CON CARACTERES BENIGNOS EN AMBAS MAMAS.
- IMÁGENES NODULARES EN MAMA IZQUIERDA, LAS CUALES SEGÚN ECOGRAFÍA MAMARIA REALIZADA EN FECHA 28-12-19 CORRESPONDERÍAN A FORMACIONES QUÍSTICAS. BI-RADS 2 (Según la ACR).
RECOMENDACIONES:
- SE SUGIERE CORRELACIÓN CON ECOGRAFÍA MAMARIA ACTUALIZADA Y CONTROLES SEGÚN CRITERIO DEL MÉDICO TRATANTE.